Edad: 52 años
Indicación: Control
Historia familiar: No
Terapia hormonal: No
Última menstruación: hace 2 años
Número de hijos: 3
MAMOGRAFÍA DIGITALIZADA BILATERAL CRÁNEO-CAUDAL Y MEDIO LATERAL OBLÍCUAS
No se observan alteraciones cutáneas ni del pezón.
Las mamas están compuestas por sectores dispersos de densidad fibroglandular (ACR tipo b).
En el plano medio de ambas mamas, se visualizan dos opacidades nodulares ovaladas, isodensas y de márgenes oscurecidos, la del lado derecho en el CSE, de 6 mm y la del izquierdo, en la unión de cuadrantes, de 5 mm de diámetro mayor, no delimitadas en mamografía anterior.
Se evidencian calcificaciones puntiformes aisladas en ambas mamas.
No se visualizan calcificaciones sospechosas de malignidad.
Imágenes nodulares con caracteres ganglionares, en ambas regiones pectoaxilares.
CONCLUSIÓN Y VALORACIÓN:
- Opacidades nodulares, de naturaleza a determinar, en ambas mamas.
- Calcificaciones con caracteres benignos en ambas mamas.
- BI-RADS ® 0 (según la ACR).  Requerirá de estudio complementario.
RECOMENDACIONES:
- Se sugiere correlación con ecografía mamaria para posterior recategorización.